Edad: 69 años
Indicación: Control
Historia familiar: No
Tratamiento hormonal: No
FUM: hace 14 años
Número de hijos: 3
MAMOGRAFÍA DIGITAL BILATERAL CRÁNEO-CAUDAL Y MEDIO LATERAL OBLÍCUAS
NO SE OBSERVAN ALTERACIONES CUTÁNEAS NI DEL PEZÓN.
LAS MAMAS SE PRESENTAN HETEROGÉNEAMENTE DENSAS QUE PODRÍA OCULTAR ALGUNOS NÓDULOS PEQUEÑOS (MAMAS TIPO C).
NO SE OBSERVAN CALCIFICACIONES SOSPECHOSAS.
SE VISUALIZAN CALCIFICACIONES REDONDEADAS DIFUSAS Y ALGUNAS ANULARES EN AMBAS MAMAS.
IMÁGENES NODULARES CON CARACTERES GANGLIONARES EN AMBAS REGIONES PECTOAXILARES.
SIN CAMBIOS SIGNIFICATIVOS CON RESPECTO A MAMOGRAFÍAS ANTERIORES REALIZADAS EN ESTE MISMO SERVICIO.
CONCLUSIÓN:
- MAMAS CON ÁREAS DENSAS.
- CALCIFICACIONES CON CARACTERES BENIGNOS EN AMBAS MAMAS.
- BI-RADS 2 (Según la ACR).
RECOMENDACIONES:
- SE SUGIERE CORRELACIÓN CON ECOGRAFÍA MAMARIA DEBIDO AL PATRÓN MAMOGRÁFICO.